Edad: 61 años
Indicación: Control
Historia familiar: No
Terapia hormonal: No
Última menstruación: hace 14 años
Número de hijos: 0

MAMOGRAFÍA DIGITALIZADA BILATERAL CRÁNEO-CAUDAL Y MEDIO LATERAL OBLÍCUAS
NO SE OBSERVAN ALTERACIONES CUTÁNEAS NI DEL MAMELÓN.
LAS MAMAS SE PRESENTAN HETEROGÉNEAMENTE DENSAS QUE PODRÍAN OCULTAR ALGUNOS NÓDULOS PEQUEÑOS, OBSERVÁNDOSE MAYOR SUPERPOSICIÓN ESTROMAL EN EL CSE DE LA MAMA DERECHA (MAMAS TIPO C).
EN AMBAS MAMAS, AUNQUE EN MAYOR NÚMERO EN EL LADO DERECHO, SE VISUALIZAN ALGUNAS IMÁGENES NODULARES OVALADAS, ISODENSAS Y DE MÁRGENES OSCURECIDOS, LAS CUALES MIDEN ENTRE 4 Y 10 MM DE DIÁMETRO MAYOR, LAS CUALES REQUERIRÁN DE EVALUACIÓN ECOGRÁFICA.
NO SE OBSERVAN CALCIFICACIONES SOSPECHOSAS.
SE EVIDENCIAN CALCIFICACIONES REDONDEADAS AISLADAS EN AMBAS MAMAS.
IMÁGENES NODULARES CON CARACTERES GANGLIONARES EN AMBAS REGIONES PECTOAXILARES.
CONCLUSIÓN:
- MAMAS CON ÁREAS DENSAS.
- IMÁGENES NODULARES DE NATURALEZA A DETERMINAR EN AMBAS MAMAS.
- CALCIFICACIONES CON CARACTERES BENIGNOS EN AMBAS MAMAS.
- BI-RADS 0 (Según la ACR). Requerirá de estudio complementario.
RECOMENDACIONES:
- SE SUGIERE ECOGRAFÍA MAMARIA PARA POSTERIOR RECATEGORIZACIÓN.